Edad: 52 años
Motivo del estudio: Control
Historia familiar: Prima(s)
Terapia hormonal: No
FUM: hace más de 1 año
Hijos: 1

MAMOGRAFÍA DIGITAL BILATERAL CRÁNEO-CAUDAL Y MEDIO LATERAL OBLÍCUAS
NO SE OBSERVAN ALTERACIONES CUTÁNEAS NI DEL MAMELÓN.
LAS MAMAS SE PRESENTAN HETEROGÉNEAMENTE DENSAS QUE PODRÍA OCULTAR ALGUNOS NÓDULOS PEQUEÑOS (MAMAS TIPO C).
EN LA UNIÓN DE CUADRANTES EXTERNOS, PLANO MEDIO DE LA MAMA DERECHA, IMPRESIONA UNA IMAGEN NODULAR OVALADA, ISODENSA Y DE MÁRGENES OSCURECIDOS, DE 8 MM DE DIÁMETRO MAYOR, LA CUAL REQUERIRÁ DE EVALUACIÓN ECOGRÁFICA COMPLEMENTARIA.
NO SE OBSERVAN CALCIFICACIONES SOSPECHOSAS.
IMÁGENES NODULARES CON CARACTERES GANGLIONARES EN AMBAS REGIONES PECTOAXILARES.
CONCLUSIÓN:
- MAMAS CON ÁREAS DENSAS.
- IMAGEN NODULAR DE NATURALEZA A DETERMINAR EN MAMA DERECHA.
- BI-RADS 0 (Según la ACR).
RECOMENDACIONES:
- SE SUGIERE ECOGRAFÍA MAMARIA PARA POSTERIOR RECATEGORIZACIÓN.